Edad: 59 años
Indicación: Primer control mamográfico
Antecedentes familiares: No
Terapia hormonal: No
FUM: hace 13 años
Número de hijos: 0
MAMOGRAFÍA DIGITAL BILATERAL CRÁNEO-CAUDAL Y MEDIO LATERAL OBLÍCUAS
NO SE OBSERVAN ALTERACIONES CUTÁNEAS NI DEL MAMELÓN.
LAS MAMAS ESTÁN COMPUESTAS POR SECTORES DISPERSOS DE DENSIDAD FIBROGLANDULAR, OBSERVÁNDOSE MAYOR CONFLUENCIA ESTROMAL EN AMBAS REGIONES RETROAREOLARES (MAMAS TIPO B).
EN EL CII, PLANO MEDIO DE LA MAMA DERECHA, SE VISUALIZA UNA IMAGEN NODULAR OVALADA, ISODENSA Y DE MÁRGEN MICROLOBULADO, Y MIDE 9 MM DE DIÁMETRO MAYOR.
NO SE OBSERVAN CALCIFICACIONES SOSPECHOSAS.
SE EVIDENCIAN CALCIFICACIONES VASCULARES INCIPIENTES Y PUNTIFORMES AISLADAS EN AMBAS MAMAS.
IMÁGENES NODULARES CON CARACTERES GANGLIONARES EN AMBAS REGIONES PECTOAXILARES.
CONCLUSIÓN:
- IMAGEN NODULAR DE NATURALEZA A DETERMINAR EN LA MAMA DERECHA.
- CALCIFICACIONES CON CARACTERES BENIGNOS EN AMBAS MAMAS.
- BI-RADS 0 (Según la ACR). Requerirá de estudio complementario.
RECOMENDACIONES:
- SE SUGIERE ECOGRAFÍA MAMARIA PARA POSTERIOR RECATEGORIZACIÓN.